EDAD: 71 años
MOTIVO: Control
ANTECEDENTES FAMILIARES: Madre
TRATAMIENTO HORMONAL: No
FUM: hace 23 años
HIJOS: 4

MAMOGRAFÍA DIGITALIZADA BILATERAL CRÁNEO-CAUDAL Y MEDIO LATERAL OBLÍCUAS
No se observan alteraciones cutáneas ni del pezón.
Las mamas están compuestas por sectores dispersos de densidad fibroglandular (ACR tipo b).
Se evidencian calcificaciones vasculares incipientes y puntiformes aisladas en ambas mamas.
No se visualizan calcificaciones sospechosas de malignidad.
Imágenes nodulares con caracteres ganglionares en ambas regiones pectoaxilares.
Sin cambios significativos con respecto a mamografías anteriores.
CONCLUSIÓN Y VALORACIÓN:
- Calcificaciones con caracteres benignos en ambas mamas.
- BI-RADS ® 2 (según la ACR).
RECOMENDACIONES:
- Se sugiere control anual.